Edad: 55 años
Motivo del estudio: Nódulo en mama izquierda
Antecedentes familiares: No
Terapia hormonal: No
FUM: hace 8 años
Número de hijos: 2

MAMOGRAFÍA DIGITAL BILATERAL CRÁNEO-CAUDAL Y MEDIO LATERAL OBLÍCUAS
NO SE OBSERVAN ALTERACIONES CUTÁNEAS NI DEL PEZÓN.
LAS MAMAS SE PRESENTAN HETEROGÉNEAMENTE DENSAS QUE PODRÍA OCULTAR ALGUNOS NÓDULOS PEQUEÑOS (MAMAS TIPO C).
EN LA UNIÓN DE CUADRANTES EXTERNOS, PLANO MEDIO DE LA MAMA IZQUIERDA, SE VISUALIZA UN ÁREA DE ASIMETRÍA FOCAL, LA CUAL COINCIDE CON LA UBICACIÓN DE LA IMAGEN NODULAR VISUALIZADA EN ESTUDIOS ANTERIORES Y LA CUAL YA FUE BIOPSIADA.
NO SE OBSERVAN CALCIFICACIONES SOSPECHOSAS.
SE EVIDENCIAN CALCIFICACIONES REDONDEADAS AISLADAS EN AMBAS MAMAS.
IMÁGENES NODULARES CON CARACTERES GANGLIONARES EN AMBAS REGIONES PECTOAXILARES.
BIOPSIA PRACTICADA EL 05-1121 INFORMA ADENOSIS ESCLEROSANTE, SIN EVIDENCIA DE PROCESO NEOPLÁSICO MALIGNO.
CONCLUSIÓN:
- BI-RADS 2 (Según la ACR).
RECOMENDACIONES:
- SE SUGIERE CORRELACIÓN CON ECOGRAFÍA MAMARIA ACTUALIZADA Y CONTROL MAMOGRÁFICO ANUAL.